EDAD: 43 años
MOTIVO: Control
HISTORIA FAMILIAR: No
TERAPIA HORMONAL: ACO
FUM: este mes
HIJOS: 2

MAMOGRAFÍA DIGITAL BILATERAL CRÁNEO-CAUDAL Y MEDIO LATERAL OBLÍCUAS
NO SE OBSERVAN ALTERACIONES CUTÁNEAS NI DEL MAMELÓN.
LAS MAMAS ESTÁN COMPUESTAS POR SECTORES DISPERSOS DE DENSIDAD FIBROGLANDULAR (MAMAS TIPO B).
NO SE OBSERVAN CALCIFICACIONES SOSPECHOSAS.
SE VISUALIZAN CALCIFICACIONES VASCULARES INCIPIENTES Y PUNTIFORMES AISLADAS EN AMBAS MAMAS.
LAS REGIONES PECTOAXILARES ABARCADAS SE PRESENTAN LIBRES.
SIN CAMBIOS SIGNIFICATIVOS CON RESPECTO A MAMOGRAFÍAS ANTERIORES REALIZADAS EN EL 2018 Y 2020.
CONCLUSIÓN:
- CALCIFICACIONES CON CARACTERES BENIGNOS EN AMBAS MAMAS.
- BI-RADS 2 (Según la ACR).
RECOMENDACIONES:
- SE SUGIERE CONTROL MAMOGRÁFICO ANUAL.